Edad: 68 años
Motivo del estudio: Control
Antecedentes familiares: Hermana(s)
Terapia hormonal: No
FUM: hace 26 años
Número de hijos: 5
MAMOGRAFÍA DIGITALIZADA BILATERAL CRÁNEO-CAUDAL Y MEDIO LATERAL OBLÍCUAS
No se observan alteraciones cutáneas. Impresiona pezón umbilicado bilateral.
Las mamas están compuestas por sectores dispersos de densidad fibroglandular (mamas tipo b).
No se observan calcificaciones sospechosas.
Se visualizan calcificaciones redondeadas aisladas en ambas mamas.
Imágenes nodulares con caracteres ganglionares, en ambas regiones pectoaxilares.
CONCLUSIÓN:
- Calcificaciones con caracteres benignos en ambas mamas.
- Bi-rads 2 (según la ACR).
RECOMENDACIONES:
- Se sugiere correlación con ecografía mamaria y control mamográfico anual.